EDAD: 45 años
MOTIVO DEL ESTUDIO: Primer control mamográfico
HISTORIA FAMILIAR: No
TRATAMIENTO HORMONAL: No
ÚLTIMA MENSTRUACIÓN: este mes
HIJOS: 4
MAMOGRAFÍA DIGITALIZADA BILATERAL CRÁNEO-CAUDAL Y MEDIO LATERAL OBLÍCUAS
No se observan alteraciones cutáneas ni del pezón.
Las mamas son muy densas, lo que disminuye la sensibilidad mamográfica (ACR tipo d).
Se evidencian calcificaciones puntiformes aisladas en ambas mamas.
No se observan calcificaciones sospechosas de malignidad.
Imagen nodular visualizado parcialmente, con carácter ganglionar, en la región pectoaxilar derecha.
No se cuenta con estudios previos para informe comparativo.
IMPRESIÓN DIAGNÓSTICA Y VALORACIÓN:
- Mamas densas.
- Calcificaciones con caracteres benignos en ambas mamas.
- BI-RADS ® 2 (según la ACR).
RECOMENDACIONES:
- Se sugiere correlación con ecografía mamaria debido al patrón mamográfico.